Edad: 55 años
Motivo del estudio: Primer control mamográfico
Historia familiar: No
Terapia hormonal: No
FUM: hace 7 años
Número de hijos: 6
MAMOGRAFÍA DIGITALIZADA BILATERAL CRÁNEO-CAUDAL Y MEDIO LATERAL OBLÍCUAS
No se observan alteraciones cutáneas ni del pezón.
Las mamas están compuestas por sectores dispersos de densidad fibroglandular (ACR tipo b).
Se evidencian calcificaciones vasculares incipientes en ambas mamas.
No se visualizan calcificaciones sospechosas de malignidad.
Las regiones pectoaxilares abarcadas se presentan libres.
En la región pectoaxilar izquierda, se observa parcialmente estroma mamario escaso (¿mama axilar?).
No se cuenta con estudios anteriores para informe comparativo.
CONCLUSIÓN Y VALORACIÓN:
- Calcificaciones con caracteres benignos en ambas mamas.
- BI-RADS ® 2 (según la ACR).
RECOMENDACIONES:
- Se sugiere control anual.